EDAD: 70 años
MOTIVO: Primer control mamográfico
ANTECEDENTES FAMILIARES: Hermana(s)
TERAPIA HORMONAL: No
ÚLTIMA MENSTRUACIÓN: hace 23 años
NÚMERO DE HIJOS: 7
MAMOGRAFÍA DIGITALIZADA BILATERAL CRÁNEO-CAUDAL Y MEDIO LATERAL OBLÍCUAS
No se observan alteraciones cutáneas ni del pezón.
Las mamas están compuestas por sectores dispersos de densidad fibroglandular (ACR tipo b).
En ambas regiones retroareolares impresionan áreas de mayor densidad, por lo cual requerirá de evaluación ecográfica complementaria.
Se evidencian calcificaciones vasculares incipientes en ambas mamas.
No se visualizan calcificaciones sospechosas de malignidad.
Imágenes nodulares con caracteres ganglionares en ambas regiones pectoaxilares.
No se cuenta con estudios previos para informe comparativo.
CONCLUSIÓN Y VALORACIÓN:
- Áreas de mayor densidad en ambas regiones retroareolares (¿dilataciones ductales?).
- Calcificaciones con caracteres benignos en ambas mamas.
- BI-RADS ® 2 (según la ACR).
RECOMENDACIONES:
- Se sugiere correlación con ecografía mamaria y control mamográfico anual.